Edad: 64 años
Indicación: Control
Antecedentes familiares: No
Tratamiento hormonal: No
FUM: hace 14 años
Hijos: 0

MAMOGRAFÍA DIGITALIZADA BILATERAL CRÁNEO-CAUDAL Y MEDIO LATERAL OBLÍCUAS
No se observan alteraciones cutáneas ni del pezón.
Las mamas están compuestas por sectores dispersos de densidad fibroglandular (ACR tipo b).
En ambas mamas impresionan algunas pequeñas opacidades nodulares ovaladas, isodensas y de márgenes oscurecidos, la de mejor delimitación se ubica en la unión de cuadrantes superiores, plano medio de la mama izquierda, y mide 4 mm de diámetro mayor, no descritas en mamografía anterior.
Se evidencian calcificaciones redondeadas y puntiformes aisladas en ambas mamas.
No se visualizan calcificaciones sospechosas de malignidad.
Imágenes nodulares con caracteres ganglionares en ambas regiones pectoaxilares.
CONCLUSIÓN:
- Pequeñas opacidades nodulares de naturaleza a determinar en ambas mamas.
- Calcificaciones con caracteres benignos en ambas mamas.
- BI-RADS ® 0 (según la ACR).
RECOMENDACIONES:
- Se sugiere correlación con ecografía mamaria para posterior recategorización.